Edad: 73 años
Motivo del estudio: Control
Antecedentes familiares: No
Terapia hormonal: No
FUM: hace 25 años
Número de hijos: 3

MAMOGRAFÍA DIGITALIZADA BILATERAL CRÁNEO-CAUDAL Y MEDIO LATERAL OBLÍCUAS
No se observan alteraciones cutáneas ni del pezón.
Las mamas están compuestas por sectores dispersos de densidad fibroglandular, observándose mayor confluencia estromal en ambas regiones retroareolares (tipo b).
No se observan calcificaciones sospechosas.
Se visualizan calcificaciones vasculares incipientes en ambas mamas.
Imagen nodular visualizado parcialmente, con carácter ganglionar, en la región pectoaxilar derecha.
CONCLUSIÓN:
- Calcificaciones con caracteres benignos en ambas mamas.
- Bi-rads 2 (según la ACR).
RECOMENDACIONES:
- Se sugiere control anual.